Edad: 78 años
Motivo del estudio: Control
Antecedentes familiares: No
Tratamiento hormonal: No
FUM: hace 28 años
Número de hijos: 3

MAMOGRAFÍA DIGITAL BILATERAL CRÁNEO-CAUDAL Y MEDIO LATERAL OBLÍCUAS
NO SE OBSERVAN ALTERACIONES CUTÁNEAS NI DEL MAMELÓN.-
LAS MAMAS ESTÁN COMPUESTAS POR TEJIDO ADIPOSO CASI EN SU TOTALIDAD (TIPO A).
EN LA UNIÓN DE CUADRANTES INTERNOS, PLANO MEDIO DE LA MAMA DERECHA, SE VISUALIZA UNA CALCIFICACIÓN GROSERA, LA CUAL IMPRESIONA ESTAR ASOCIADA A UNA IMAGEN NODULAR OVALADA, ISODENSA, DE 6 MM DE DIÁMETRO MAYOR, CON CARACTERES DE FIBROADENOMA INVOLUTIVO CALCIFICADO.-
NO SE OBSERVAN CALCIFICACIONES SOSPECHOSAS.
SE EVIDENCIAN CALCIFICACIONES VASCULARES INCIPIENTES Y PUNTIFORMES AISLADAS EN AMBAS MAMAS.-
IMÁGENES NODULARES VISUALIZADAS PARCIALMENTE, CON CARACTERES GANGLIONARES, EN AMBAS REGIONES PECTOAXILARES.-
CONCLUSIÓN:
- IMAGEN COMPATIBLE CON FIBROADENOMA CALCIFICADO EN MAMA DERECHA.-
- CALCIFICACIONES CON CARACTERES BENIGNOS EN AMBAS MAMAS.-
- BI-RADS 2 (Según la ACR).
RECOMENDACIONES:
- SE SUGIERE CONTROL ANUAL.